Edad: 41 años
Motivo: Control
Antecedentes familiares: No
Terapia hormonal: No
FUM: este mes
Hijos: 2
MAMOGRAFÍA DIGITALIZADA BILATERAL CRÁNEO-CAUDAL Y MEDIO LATERAL OBLÍCUAS
NO SE OBSERVAN ALTERACIONES CUTÁNEAS NI DEL PEZÓN.
LAS MAMAS ESTÁN COMPUESTAS POR SECTORES DISPERSOS DE DENSIDAD FIBROGLANDULAR (MAMAS TIPO B).
NO SE OBSERVAN CALCIFICACIONES SOSPECHOSAS.
IMAGEN NODULAR CON CARÁCTER GANGLIONAR EN LA REGIÓN PECTOAXILAR IZQUIERDA.
CONCLUSIÓN:
- MAMOGRAFÍA DENTRO DE LOS PARÁMETROS NORMALES PARA LA EDAD DE LA PACIENTE.
- BI-RADS 1 (Según la ACR).
RECOMENDACIONES:
- SE SUGIERE CONTROL MAMOGRÁFICO ANUAL.